Edad: 59 años
Indicación: Control
Antecedentes familiares: No
Tratamiento hormonal: T4
FUM: hace 9 años
Hijos: 2
MAMOGRAFÍA DIGITALIZADA BILATERAL CRÁNEO-CAUDAL Y MEDIO LATERAL OBLÍCUAS
No se observan alteraciones cutáneas. Impresiona pezón umbilicado bilateral.
Las mamas están compuestas por sectores dispersos de densidad fibroglandular (ACR tipo b).
Se evidencian calcificaciones puntiformes aisladas en ambas mamas.
No se visualizan calcificaciones sospechosas de malignidad.
Imágenes nodulares con caracteres ganglionares, en ambas regiones pectoaxilares.
Sin cambios significativos con respecto a mamografía anterior.
Ecografía mamaria con la que contamos informa mamas ecográficamente normales.
CONCLUSIÓN Y VALORACIÓN:
- Calcificaciones con caracteres benignos en ambas mamas.
- BI-RADS ® 2 (según la ACR).
RECOMENDACIONES:
- Se sugiere control anual.